Edad: 44 años
Motivo del estudio: Control
Antecedentes familiares: Tía(s)
Terapia hormonal: No
Última menstruación: el mes pasado
Número de hijos: 1
MAMOGRAFÍA DIGITAL BILATERAL CRÁNEO-CAUDAL Y MEDIO LATERAL OBLÍCUAS
NO SE OBSERVAN ALTERACIONES CUTÁNEAS NI DEL MAMELÓN.
LAS MAMAS ESTÁN COMPUESTAS POR TEJIDO ADIPOSO CASI EN SU TOTALIDAD (TIPO A).
EN EL CSE DE AMBAS MAMAS, SE VISUALIZAN DOS PEQUEÑAS IMÁGENES NODULARES OVALADAS, ISODENSAS, CIRCUNSCRIPTAS, LA DEL LADO DERECHO EN EL PLANO MEDIO, DE 3 MM Y LA DEL IZQUIERDO EN EL PLANO POSTERIOR, DE 4 MM DE DIÁMETRO MAYOR, CON CARACTERES DE GANGLIOS LINFÁTICOS INTRAMAMARIOS.
NO SE OBSERVAN CALCIFICACIONES SOSPECHOSAS.
SE EVIDENCIAN CALCIFICACIONES PUNTIFORMES AISLADAS EN AMBAS MAMAS.
IMAGEN NODULAR VISUALIZADA PARCIALMENTE, CON CARÁCTER GANGLIONAR, EN LA REGIÓN PECTOAXILAR DERECHA.
SIN CAMBIOS SIGNIFICATIVOS CON RESPECTO A MAMOGRAFÍAS ANTERIORES REALIZADAS EN EL 2017, 2019 Y 2021 EN ESTE MISMO SERVICIO.
CONCLUSIÓN:
- IMÁGENES NODULARES CON CARACTERES DE GLI EN AMBAS MAMAS.
- CALCIFICACIONES CON CARACTERES BENIGNOS EN AMBAS MAMAS.
-BI-RADS 2 (Según la ACR).
RECOMENDACIONES:
- SE SUGIERE CONTROL MAMOGRÁFICO ANUAL.